EDAD: 48 años
MOTIVO: Mastodinia
ANTECEDENTES FAMILIARES: Hermana(s)
TERAPIA HORMONAL: No
FUM: hace 5 años
NÚMERO DE HIJOS: 2
MAMOGRAFÍA DIGITALIZADA BILATERAL CRÁNEO-CAUDAL Y MEDIO LATERAL OBLÍCUAS
No se observan alteraciones cutáneas ni del pezón.
Las mamas son muy densas, lo que disminuye la sensibilidad mamográfica (ACR tipo d).
Se evidencian calcificaciones puntiformes aisladas en ambas mamas.
No se observan calcificaciones sospechosas de malignidad.
Las regiones pectoaxilares abarcadas se presentan libres.
No se cuenta con estudios previos para informe comparativo.
CONCLUSIÓN Y VALORACIÓN:
- Mamas densas.
- Calcificaciones con caracteres benignos en ambas mamas.
- BI-RADS ® 2 (según la ACR).
RECOMENDACIONES:
- Se sugiere correlación con ecografía mamaria debido al patrón mamográfico.